EDAD: 42 años
INDICACIÓN: Control
HISTORIA FAMILIAR: No
TERAPIA HORMONAL: No
FUM: el mes pasado
HIJOS: 1
MAMOGRAFÍA DIGITAL BILATERAL CRÁNEO-CAUDAL Y MEDIO LATERAL OBLÍCUAS
NO SE OBSERVAN ALTERACIONES CUTÁNEAS NI DEL MAMELÓN.-
LAS MAMAS SE PRESENTAN HETEROGÉNEAMENTE DENSAS QUE PODRÍA OCULTAR ALGUNOS NÓDULOS PEQUEÑOS (MAMAS TIPO C).-
EN AMBAS MAMAS SE VISUALIZAN MÚLTIPLES IMÁGENES NODULARES OVALADAS, ISODENSAS, UNAS CIRCUNSCRITAS Y OTRAS DE MÁRGENES OSCURECIDOS, QUE MIDEN ENTRE 5 Y 20 MM DE DIÁMETRO MAYOR, ALGUNAS CON CALCIFICACIONES GROSERAS ASOCIADAS.-
EN LA REGIÓN RETROAREOLAR, PLANO ANTERIOR DE LA MAMA DERECHA, SE OBSERVA UNA IMAGEN NODULAR REDONDEADA, DE CONTENIDO ADIPOSO, CIRCUNSCRITA Y DE PAREDES PARCIALMENTE CALCIFICADAS, DE 7 MM DE DIÁMETRO, CON CARACTERES DE QUISTE OLEOSO.-
NO SE OBSERVAN  CALCIFICACIONES SOSPECHOSAS.-
SE EVIDENCIAN CALCIFICACIONES REDONDEADAS AISLADAS EN AMBAS MAMAS.-
IMÁGENES NODULARES CON CARACTERES GANGLIONARES EN AMBAS REGIONES PECTOAXILARES.-
CONCLUSIÓN:
- MAMAS CON ÁREAS DENSAS.-
- IMÁGENES NODULARES DE NATURALEZA A DETERMINAR EN AMBAS MAMAS.-
- IMAGEN NODULAR CON CARÁCTER DE QUISTE OLESO EN MAMA DERECHA.-
- CALCIFICACIONES CON CARACTERES BENIGNOS EN AMBAS MAMAS.-
- BI-RADS 0 (Según la ACR).-
RECOMENDACIONES:
- SE SUGIERE ECOGRAFÍA MAMARIA PARA POSTERIOR RECATEGORIZACIÓN.-